EDAD: 44 años
MOTIVO DEL ESTUDIO: Control
ANTECEDENTES FAMILIARES: Prima(s)
TRATAMIENTO HORMONAL: No
ÚLTIMA MENSTRUACIÓN: hace 2 años
HIJOS: 2
MAMOGRAFÍA DIGITALIZADA BILATERAL CRÁNEO-CAUDAL Y MEDIO LATERAL OBLÍCUAS
No se observan alteraciones cutáneas ni del pezón.
Las mamas se presentan heterogéneamente densas que podría ocultar algunos nódulos pequeños (ACR tipo c).
En ambas mamas impresionan algunas opacidades nodulares ovaladas, isodensas y de márgenes oscurecidos, que miden entre 3 y 8 mm de diámetro mayor, ya delimitadas en mamografía anterior.
Se evidencian calcificaciones puntiformes aisladas en ambas mamas.
No se visualizan calcificaciones sospechosas de malignidad.
Las regiones pectoaxilares abarcadas se presentan libres.
CONCLUSIÓN Y VALORACIÓN:
- Mamas con áreas densas.
- Opacidades nodulares en ambas mamas, las cuales, según ecografía mamaria con la que contamos, corresponderían a formaciones quísticas simples.
- Calcificaciones con caracteres benignos en ambas mamas.
- BI-RADS ® 2 (según la ACR).
RECOMENDACIONES:
- Se sugiere correlación con ecografía mamaria actualizada y control mamográfico anual.